Edad: 39 años
Indicación: Nódulos mamarios bilaterales
Antecedentes familiares: No
Tratamiento hormonal: No
Última menstruación: este mes
Número de hijos: 0

MAMOGRAFÍA DIGITALIZADA BILATERAL CRÁNEO-CAUDAL Y MEDIO LATERAL OBLÍCUAS
No se observan alteraciones cutáneas ni del pezón.
Las mamas son muy densas, lo que disminuye la sensibilidad mamográfica (ACR tipo d).
En ambas mamas impresionan áreas de asimetrías, de aspecto nodular, las cuales requerirán de evaluación ecográfica complementaria.
No se visualizan calcificaciones sospechosas de malignidad.
Imágenes nodulares con caracteres ganglionares en ambas regiones pectoaxilares.
No se cuenta con estudios anteriores para informe comparativo.
CONCLUSIÓN Y VALORACIÓN:
- Mamas densas.
- Asimetrías nodulares bilaterales.
- BI-RADS ® 0 (según la ACR).
RECOMENDACIONES:
- Se sugiere correlación con ecografía mamaria para posterior recategorización.